Edad: 49 años
Motivo del estudio: Primer control mamográfico
Historia familiar: No
Tratamiento hormonal: No
Última menstruación: hace 1 año
Hijos: 3

MAMOGRAFÍA DIGITALIZADA BILATERAL CRÁNEO-CAUDAL Y MEDIO LATERAL OBLÍCUAS
No se observan alteraciones cutáneas ni del pezón.
Las mamas están compuestas por sectores dispersos de densidad fibroglandular (mamas tipo b).
En el CSE, plano medio de la mama izquierda, se visualiza una pequeña imagen nodular redondeada, isodensa, circunscrita, de 3 mm de diámetro, con caracteres de ganglio linfático intramamario.
No se observan calcificaciones sospechosas.
Se evidencian calcificaciones puntiformes aisladas en ambas mamas.
Imágenes nodulares con caracteres ganglionares en ambas regiones pectoaxilares.
CONCLUSIÓN:
- Imagen nodular con carácter de GLI en la mama izquierda.
- Calcificaciones con caracteres benignos en ambas mamas.
- Bi-rads 2 (según la ACR).
RECOMENDACIONES:
- Se sugiere control anual.